EDAD: 45 años
MOTIVO DEL ESTUDIO: Nódulos mamarios bilaterales
HISTORIA FAMILIAR: No
TERAPIA HORMONAL: T4
FUM: este mes
HIJOS: 4

MAMOGRAFÍA DIGITALIZADA BILATERAL CRÁNEO-CAUDAL Y MEDIO LATERAL OBLÍCUAS
No se observan alteraciones cutáneas ni del pezón.
Las mamas se presentan heterogéneamente densas que podría ocultar algunos nódulos pequeños (ACR tipo c).
En ambas mamas impresionan algunas áreas de asimetrías, de aspecto nodular, descritas como formaciones nodulares en mamografía anterior, y como nódulos sólidos, en última ecografía mamaria con la que contamos.
Se evidencian calcificaciones redondeadas y puntiformes aisladas en la mama izquierda.
No se visualizan calcificaciones sospechosas de malignidad.
Imágenes nodulares con caracteres ganglionares en la región pectoaxilar derecha.
CONCLUSIÓN Y VALORACIÓN:
- Mamas con áreas densas.
- Asimetrías nodulares bilaterales.
- Calcificaciones con caracteres benignos en la mama izquierda.
- BI-RADS ® 0 (según la ACR). Requerirá de estudio complementario.
RECOMENDACIONES:
Se sugiere correlación con ecografía mamaria actualizada para posterior recategorización.